EDAD: 54 años
INDICACIÓN: Control
HISTORIA FAMILIAR: No
TERAPIA HORMONAL: No
FUM: hace 7 años
HIJOS: 1

MAMOGRAFÍA DIGITAL BILATERAL CRÁNEO-CAUDAL Y MEDIO LATERAL OBLÍCUAS
NO SE OBSERVAN ALTERACIONES CUTÁNEAS NI DEL PEZÓN.
LAS MAMAS SE PRESENTAN HETEROGÉNEAMENTE DENSAS QUE PODRÍA OCULTAR ALGUNOS NÓDULOS PEQUEÑOS (MAMAS TIPO C).
EN EL CSE, PLANO MEDIO DE LA MAMA IZQUIERDA, SE OBSERVA UN ÁREA DE ASIMETRÍA FOCAL, ESTABLE EN COMPARACIÓN CON MAMOGRAFÍAS ANTERIORESEL 26-11-19.
EN LA INCIDENCIA MLO, REGIÓN SUPERIOR, PLANO POSTERIOR DE LA MAMA DERECHA, SE OBSERVAN CALCIFICACIONES DE DISTRIBUCIÓN AGRUPADA, YA VISUALIZADAS EN ESTUDIOS ANTERIORES Y LAS CUALES REQUERIRÁN DE INCIDENCIAS MAGNIFICADAS.
SE EVIDENCIAN CALCIFICACIONES REDONDEADAS AISLADAS EN AMBAS MAMAS.
IMÁGENES NODULARES CON CARACTERES GANGLIONARES EN AMBAS REGIONES PECTOAXILARES.
CONCLUSIÓN:
- MAMAS CON ÁREAS DENSAS.
- ÁREA ASIMETRIA FOCAL EN MAMA IZQUIERDA.
- CALCIFICACIONES AGRUPADAS EN MAMA DERECHA.
- BI-RADS 0 (Según la ACR). Requerirá de estudios complementarios.
RECOMENDACIONES:
- NO CONTAMOS CON ESTUDIOS COMPLEMENTARIOS POR LO QUE VOLVEMOS A SUGERIR LA REALIZACIÓN DE UNA ECOGRAFÍA MAMARIA E INCIDENCIAS CON MAGNIFICACIÓN DE LA MAMA DERECHA PARA MEJOR CARACTERIZACIÓN DE LAS CALCIFICACIONES Y POSTERIOR RECATEGORIZACIÓN.